EDAD: 55 años
INDICACIÓN: Mastectomía derecha – Control
HISTORIA FAMILIAR: No
TERAPIA HORMONAL: Si
FUM: hace 3 años
NÚMERO DE HIJOS: 2
MAMOGRAFÍA DIGITAL IZQUIERDA CRÁNEO-CAUDAL, MEDIO LATERAL OBLÍCUA Y LATERAL ESTRICTA
NO SE OBSERVAN ALTERACIONES CUTÁNEAS NI DEL MAMELÓN.
LA MAMA ESTÁ COMPUESTA POR SECTORES DISPERSOS DE DENSIDAD FIBROGLANDULAR (MAMA TIPO B).
NO SE OBSERVAN CALCIFICACIONES SOSPECHOSAS.
SE VISUALIZAN CALCIFICACIONES VASCULARES INCIPIENTES.
IMÁGENES NODULARES CON CARACTERES GANGLIONARES EN LA REGIÓN PECTOAXILAR.
CONCLUSIÓN:
- CALCIFICACIONES CON CARACTERES BENIGNOS.
- BI-RADS 2 (Según la ACR).
RECOMENDACIONES:
- SUGERIMOS CONTROL ANUAL.